Edad: 42 años
Motivo: Control
Historia familiar: No
Tratamiento hormonal: T4
Última menstruación: el mes pasado
Número de hijos: 2

MAMOGRAFÍA DIGITAL BILATERAL CRÁNEO-CAUDAL Y MEDIO LATERAL OBLÍCUAS
NO SE OBSERVAN ALTERACIONES CUTÁNEAS NI DEL MAMELÓN.
LAS MAMAS SE PRESENTAN HETEROGÉNEAMENTE DENSAS QUE PODRÍA OCULTAR ALGUNOS NÓDULOS PEQUEÑOS (MAMAS TIPO C).
EN AMBAS MAMAS IMPRESIONAN ALGUNAS PEQUEÑAS OPACIDADES NODULARES OVALADAS, ISODENSAS Y DE MÁRGENES OSCURECIDOS, QUE MIDEN ENTRE 3 Y 5 MM DE DIÁMETRO MAYOR.
NO SE OBSERVAN CALCIFICACIONES SOSPECHOSAS.
SE EVIDENCIAN CALCIFICACIONES VASCULARES INCIPIENTES EN LA MAMA DERECHA Y PUNTIFORMES AISLADAS EN AMBAS MAMAS.
IMÁGENES NODULARES CON CARACTERES GANGLIONARES EN LA REGIÓN PECTOAXILAR IZQUIERDA.
SIN CAMBIOS SIGNIFICATIVOS CON RESPECTO A MAMOGRAFÍA ANTERIOR DEL 26-03-21.
CONCLUSIÓN:
- MAMAS CON ÁREAS DENSAS.
- CALCIFICACIONES CON CARACTERES BENIGNOS EN AMBAS MAMAS.
- OPACIDADES NODULARES EN AMBAS MAMAS, LAS CUALES SEGÚN ECOGRAFÍA MAMARIA REALIZADA EN FECHA 06-09-21 CORRESPONDERÍAN A QUISTES SIMPLES.  BI-RADS 2 (Según la ACR).
RECOMENDACIONES:
- SE SUGIERE CONTROL ANUAL.